Edad: 65 años
Indicación: Control
Antecedentes familiares: No
Tratamiento hormonal: No
FUM: hace 13 años
Número de hijos: 3

MAMOGRAFÍA DIGITALIZADA BILATERAL CRÁNEO-CAUDAL Y MEDIO LATERAL OBLÍCUAS
No se observan alteraciones cutáneas ni del pezón.
Las mamas están compuestas por sectores dispersos de densidad fibroglandular (ACR tipo b).
Se evidencian calcificaciones puntiformes aisladas en ambas mamas.
No se visualizan calcificaciones sospechosas de malignidad.
Imágenes nodulares con caracteres ganglionares en ambas regiones pectoaxilares.
No se cuenta con mamografía previa para informe comparativo.
Ecografía mamaria con la que contamos informa mamas ecográficamente normales.
CONCLUSIÓN:
- Calcificaciones con caracteres benignos en ambas mamas.
- BI-RADS ® 2 (según la ACR).
RECOMENDACIONES:
- Se sugiere control anual.